EDAD: 55 años
MOTIVO DEL ESTUDIO: Control
ANTECEDENTES FAMILIARES: No
TERAPIA HORMONAL: No
FUM: hace 13 años
NÚMERO DE HIJOS: 1
MAMOGRAFÍA DIGITAL BILATERAL CRÁNEO-CAUDAL Y MEDIO LATERAL OBLÍCUAS
NO SE OBSERVAN ALTERACIONES CUTÁNEAS NI DEL MAMELÓN.
LAS MAMAS ESTÁN COMPUESTAS POR SECTORES DISPERSOS DE DENSIDAD FIBROGLANDULAR (TIPO B).
EN EL CSE, PLANO POSTERIOR DE LA MAMA DERECHA, SE VISUALIZAN TRES IMÁGENES NODULARES OVALADAS, ISODENSAS, CIRCUNSCRITAS, DE 3, 4 Y 5 MM DE DIÁMETRO MAYOR, CON CARACTERES DE GANGLIOS LINFÁTICOS INTRAMAMARIOS.
NO SE OBSERVAN CALCIFICACIONES SOSPECHOSAS.
SE EVIDENCIAN CALCIFICACIONES PUNTIFORMES AISLADAS EN AMBAS MAMAS Y REDONDEADAS EN LA MAMA DERECHA.
IMÁGENES NODULARES CON CARACTERES GANGLIONARES DE ASPECTO HABITUAL, EN AMBAS REGIONES PECTOAXILARES.
SIN CAMBIOS SIGNIFICATIVOS CON RESPECTO A MAMOGRAFÍAS ANTERIORES REALIZADAS EN EL 2016, 2018 Y 2019.
CONCLUSIÓN:
- IMÁGENES NODULARES CON CARACTERES DE GLI EN MAMA DERECHA.
- CALCIFICACIONES CON CARACTERES BENIGNOS EN AMBAS MAMAS.
- BI-RADS 2 (Según la ACR).
RECOMENDACIONES:
- SE SUGIERE CONTROLES HABITUALES.